Edad: 50 años
Motivo: Control
Historia familiar: Prima(s)
Terapia hormonal: No
Última menstruación: el mes pasado
Hijos: 2
MAMOGRAFÍA DIGITALIZADA BILATERAL CRÁNEO-CAUDAL Y MEDIO LATERAL OBLÍCUAS
No se observan alteraciones cutáneas ni del pezón.
Las mamas están compuestas por sectores dispersos de densidad fibroglandular (ACR tipo b).
En el CSE, plano medio de la mama derecha, se visualiza una pequeña imagen nodular ovalada, isodensa, circunscrita, de 4 mm de diámetro mayor, ya delimitada en mamografía anterior.
No se visualizan calcificaciones sospechosas de malignidad.
Imágenes nodulares con caracteres ganglionares en ambas regiones pectoaxilares.
CONCLUSIÓN Y VALORACIÓN:
- Pequeña imagen nodular en mama derecha, ya cual, según ecografía mamaria previa, correspondería a formación quística simple.
- BI-RADS ® 2 (según la ACR).
RECOMENDACIONES:
- Se sugiere control anual.